EDAD: 36 años
MOTIVO: Nódulo palpable en CSE de la mama izquierda
HISTORIA FAMILIAR: No
TRATAMIENTO HORMONAL: No
FUM: este mes
NÚMERO DE HIJOS: 0

MAMOGRAFÍA DIGITALIZADA BILATERAL CRÁNEO-CAUDAL Y MEDIO LATERAL OBLÍCUAS
No se observan alteraciones cutáneas ni del pezón.
Las mamas están compuestas por sectores dispersos de densidad fibroglandular, observándose mayor confluencia estromal en ambos cuadrantes superoexternos (ACR tipo b).
En el CSE, plano medio de la mama izquierda, llama la atención imagen nodular ovalada, hiperdensa, circunscrita, de 17 mm de diámetro mayor.
En la incidencia CC, unión de cuadrantes, plano medio de la mama derecha, se visualiza un área de asimetría, de aspecto nodular, de 7 mm de diámetro, la cual requerirá de evaluación complementaria.
No se evidencian calcificaciones sospechosas de malignidad.
Imágenes nodulares con caracteres ganglionares, en ambas regiones pectoaxilares.
No se cuenta con estudios previos para informe comparativo.
CONCLUSIÓN Y VALORACIÓN:
- Imagen nodular de naturaleza a determinar en la mama izquierda.
- Asimetría nodular en la mama derecha.
- BI-RADS ® 0 (según la ACR). Requerirá de estudio complementario.
RECOMENDACIONES:
- Se sugiere ecografía mamaria para posterior recategorización.